Edad: 53 años
Indicación: Control
Antecedentes familiares: No
Terapia hormonal: No
FUM: este mes
Número de hijos: 3
MAMOGRAFÍA DIGITALIZADA BILATERAL CRÁNEO-CAUDAL Y MEDIO LATERAL OBLÍCUAS
No se observan alteraciones cutáneas ni del pezón.
Las mamas se presentan heterogéneamente densas que podría ocultar algunos nódulos pequeños (ACR tipo c).
En ambas mamas impresionan algunas opacidades nodulares ovaladas, isodensas y de márgenes oscurecidos, la de mejor delimitación se ubica en el CII, plano medio de la mama derecha, y mide 6 mm de diámetro mayor.
Se evidencian calcificaciones redondeadas y puntiformes aisladas en ambas mamas.
No se visualizan calcificaciones sospechosas de malignidad.
Imágenes nodulares con caracteres ganglionares, en ambas regiones pectoaxilares.
No se cuenta con estudios previos para informe comparativo.
IMPRESIÓN DIAGNÓSTICA Y VALORACIÓN:
- Mamas con áreas densas.
- Opacidades nodulares, de naturaleza a determinar, en ambas mamas.
- Calcificaciones con caracteres benignos en ambas mamas.
- BI-RADS ® 0 (según la ACR). Requerirá de estudio complementario.
RECOMENDACIONES:
- Se sugiere correlación con ecografía mamaria para posterior recategorización.